Edad: 65 años
Motivo: Control
Historia familiar: No
Tratamiento hormonal: T4
Última menstruación: hace 21 años
Hijos: 4
MAMOGRAFÍA DIGITALIZADA BILATERAL CRÁNEO-CAUDAL Y MEDIO LATERAL OBLÍCUAS
No se observan alteraciones cutáneas ni del pezón.
Las mamas están compuestas por sectores dispersos de densidad fibroglandular (mamas tipo b).
No se observan calcificaciones sospechosas.
Se visualizan calcificaciones redondeadas aisladas en ambas mamas.
Imágenes nodulares con caracteres ganglionares, en la región pectoaxilar izquierda.
Sin cambios significativos con respecto a mamografía anterior.
CONCLUSIÓN:
- Calcificaciones con caracteres benignos en ambas mamas.
- Bi-rads 2 (según la ACR).
RECOMENDACIONES:
- Se sugiere control mamográfico anual.